Edad: 46 años
Motivo: Control
Antecedentes familiares: Tía(s)
Terapia hormonal: No
FUM: hace más de 1 año
Número de hijos: 2

MAMOGRAFÍA DIGITALIZADA BILATERAL CRÁNEO-CAUDAL Y MEDIO LATERAL OBLÍCUAS
No se observan alteraciones cutáneas ni del pezón.
Las mamas se presentan heterogéneamente densas que podría ocultar algunos nódulos pequeños, observándose mayor confluencia estromal en ambos cuadrantes superoexternos (ACR tipo c).
En ambas mamas impresionan algunas opacidades nodulares ovaladas, isodensas y de márgenes oscurecidos, que miden entre 3 y 5 mm de diámetro mayor, ya visualizadas en mamografía anterior.
No se observan calcificaciones sospechosas.
Imágenes nodulares visualizados parcialmente, con caracteres ganglionares, en ambas regiones pectoaxilares.
CONCLUSIÓN:
- Mamas con áreas densas.
- Opacidades nodulares de naturaleza a determinar en ambas mamas.
- BI-RADS ® 0 (según la ACR).
RECOMENDACIONES:
- Se sugiere ecografía mamaria para posterior recategorización.